Edad: 41 años
Indicación: Mastalgia bilateral
Antecedentes familiares: No
Terapia hormonal: ACI
Hijos: 1
MAMOGRAFÍA DIGITALIZADA BILATERAL CRÁNEO-CAUDAL Y MEDIO LATERAL OBLÍCUAS
No se observan alteraciones cutáneas ni del pezón.
Las mamas se presentan heterogéneamente densas que podría ocultar algunos nódulos pequeños (mamas tipo c).
No se observan calcificaciones sospechosas.
Imágenes nodulares con caracteres ganglionares en ambas regiones pectoaxilares.
CONCLUSIÓN:
- Mamas con áreas densas.
- Bi-rads 1 (según la ACR).
RECOMENDACIONES:
- Se sugiere correlación con ecografía mamaria debido al patrón mamográfico y controles según criterio del médico tratante.